Edad: 42 años
Motivo del estudio: Control
Antecedentes familiares: Tía(s)
Terapia hormonal: T4
FUM: hace 1 año
Hijos: 1

MAMOGRAFÍA DIGITALIZADA BILATERAL CRÁNEO-CAUDAL Y MEDIO LATERAL OBLÍCUAS
No se observan alteraciones cutáneas ni del pezón.
Las mamas están compuestas por tejido adiposo casi en su totalidad (ACR tipo a).
No se logra apreciar asimetrías ni áreas de distorsión parenquimatosa.
No se visualizan calcificaciones sospechosas de malignidad.
Se evidencian calcificaciones redondeadas aisladas en ambas mamas y una anular, con carácter de quiste oleoso, en la mama izquierda.
En ambas regiones pectoaxilares impresiona estroma mamario escaso, más marcado del lado izquierdo, compatible con mama supernumeraria Tipo IV (clasificación de Kajava).
Imágenes nodulares con caracteres ganglionares, en ambas regiones pectoaxilares.
CONCLUSIÓN:
- Calcificaciones con caracteres benignos en ambas mamas.
- Imagen sugerente de mama axilar bilateral.
- BI-RADS ® 2 (según la ACR).
RECOMENDACIONES:
- Se sugiere control anual.